Edad: 54 años
Indicación: Control
Antecedentes familiares: No
Terapia hormonal: No
Última menstruación: el mes pasado
Número de hijos: 0
MAMOGRAFÍA DIGITALIZADA BILATERAL CRÁNEO-CAUDAL Y MEDIO LATERAL OBLÍCUAS
NO SE OBSERVAN ALTERACIONES CUTÁNEAS NI DEL PEZÓN.
LAS MAMAS SE PRESENTAN HETEROGÉNEAMENTE DENSAS QUE PODRÍA OCULTAR ALGUNOS NÓDULOS PEQUEÑOS (MAMAS TIPO C).
EN EL CSE, PLANO POSTERIOR DE LA MAMA DERECHA, IMPRESIONA UN ÁREA DE ASIMETRÍA FOCAL, LA CUAL REQUERIRÁ DE EVALUACIÓN COMPLEMENTARIA.
NO SE OBSERVAN CALCIFICACIONES SOSPECHOSAS.
SE VISUALIZAN CALCIFICAIONES PUNTIFORMES AISLADAS EN AMBAS MAMAS.
LAS REGIONES PECTOAXILARES ABARCADAS SE PRESENTAN LIBRES.
REGIÓN PECTOAXILAR IZQUIERDA PROMINENTE, A EXPENSAS DE TEJIDO ADIPOSO.
CONCLUSIÓN:
- MAMAS CON ÁREAS DENSAS.
- ÁREA DE ASIMETRÍA FOCAL EN MAMA DERECHA.
- CALCIFICACIONES CON CARACTERES BENIGOS EN AMBAS MAMAS.
- BI-RADS 0 (Según la ACR). Requerirá de estudio complementario.
RECOMENDACIONES:
- SE SUGIERE ECOGRAFÍA MAMARIA PARA POSTERIOR RECATEGORIZACIÓN.